Edad: 61 años
Motivo del estudio: Control
Historia familiar: No
Terapia hormonal: No
Última menstruación: hace 16 años
Hijos: 3

MAMOGRAFÍA DIGITALIZADA BILATERAL CRÁNEO-CAUDAL Y MEDIO LATERAL OBLÍCUAS
NO SE OBSERVAN ALTERACIONES CUTÁNEAS NI DEL PEZÓN.
LAS MAMAS ESTÁN COMPUESTAS POR TEJIDO ADIPOSO CASI EN SU TOTALIDAD (MAMAS TIPO A).
EN LA UNIÓN DE CUADRANTES EXTERNOS, PLANO POSTERIOR DE LA MAMA DERECHA, SE VISUALIZA UNA IMAGEN NODULAR OVALADA, ISODENSA, CIRCUNSCRIPTA, DE 5 MM DE DIÁMETRO MAYOR, CON CARACTERES DE GANGLIO LINFÁTICO INTRAMAMARIO.
NO SE OBSERVAN CALCIFICACIONES SOSPECHOSAS.
SE EVIDENCIAN CALCIFICACIONES VASCULARES EN AMBAS MAMAS Y ANULARES EN LA MAMA IZQUIERDA.
LAS REGIONES PECTOAXILARES ABARCADAS SE PRESENTAN LIBRES.
SIN CAMBIOS SIGNIFICATIVOS CON RESPECTO A MAMOGRAFÍA ANTERIOR.
CONCLUSIÓN:
- IMAGEN NODULAR CON CARÁCTER DE GLI EN MAMA DERECHA.
- CALCIFICACIONES CON CARACTERES BENIGNOS EN AMBAS MAMAS.
- BI-RADS 2 (Según la ACR).
RECOMENDACIONES:
- SE SUGIERE CONTROL MAMOGRÁFICO ANUAL.